Edad: 51 años
Motivo del estudio: Cancer de tiroides
Antecedentes familiares: No
Tratamiento hormonal: T4
Última menstruación: hace 10 años
Hijos: 1

MAMOGRAFÍA DIGITAL BILATERAL CRÁNEO-CAUDAL Y MEDIO LATERAL OBLÍCUAS
NO SE OBSERVAN ALTERACIONES CUTÁNEAS NI DEL MAMELÓN.
LAS MAMAS ESTÁN COMPUESTAS POR SECTORES DISPERSOS DE DENSIDAD FIBROGLANDULAR (MAMAS TIPO B).
EN AMBAS MAMAS SE VISUALIZAN DOS IMÁGENES NODULARES OVALADAS, ISODENSAS, CIRCUNSCRITAS, UNA EN LA INCIDENCIA MLO, REGIÓN SUPERIOR, PLANO POSTERIOR DE LA MAMA DERECHA, DE 6 MM DE DIÁMETRO, CON CALCIFICACIONES ASOCIADAS Y LA OTRA EN EL CII, PLANO MEDIO DE LA MAMA IZQUIERDA, Y MIDE 7 MM DE DIÁMETRO MAYOR.
NO SE OBSERVAN CALCIFICACIONES SOSPECHOSAS.
SE EVIDENCIAN CALCIFICACIONES PUNTIFORMES AISLADAS EN AMBAS MAMAS Y VASCULARES INCIPIENTES Y UNA ANULAR EN LA MAMA IZQUIERDA.
IMÁGENES NODULARES CON CARACTERES GANGLIONARES EN AMBAS REGIONES PECTOAXILARES.
SIN CAMBIOS SIGNIFICATIVOS CON RESPECTO A MAMOGRAFÍAS ANTERIORES REALIZADAS EN EL 2019, 2020 Y 2021 EN ESTE MISMO SERVICIO.
ECOGRAFÍA MAMARIA REALIZADA EN FECHA 13-07-21 INFORMA ESTUDIO SIN EVIDENCIA DE IMÁGENES SÓLIDAS NI LÍQUIDAS (BI-RADS 1).
CONCLUSIÓN:
- IMÁGENES NODULARES AMBAS MAMAS, LA DEL LADO DERECHO CON CARACTERES DE FIBROADENOMA CALCIFICADO Y LA DEL IZQUIERDO DE NATURALEZA A DETERMINAR.
-   CALCIFICACIONES CON CARACTERES BENIGNOS EN AMBAS MAMAS.
-   BI-RADS 0 (Según la ACR). Requerirá de estudio complementario.
RECOMENDACIONES:
- SE SUGIERE CORRELACIÓN CON ECOGRAFÍA MAMARIA ACTUALIZADA PARA POSTERIOR RECATEGORIZACIÓN.